Edad: 61 años
Indicación: Mastectomía izquierda por Cancer hace 2 años
Antecedentes familiares: No
Tratamiento hormonal: Letrozol
FUM: hace 11 años
Hijos: 6

MAMOGRAFÍA DIGITALIZADA DERECHA CRÁNEO-CAUDAL, MEDIO LATERAL OBLÍCUA Y LATERAL ESTRICTA
No se observan alteraciones cutáneas ni del pezón.
La mama está compuesta por sectores dispersos de densidad fibroglandular (ACR tipo b).
Se evidencian calcificaciones vasculares incipientes.
No se visualizan calcificaciones sospechosas de malignidad.
Imágenes nodulares con caracteres ganglionares en la región pectoaxilar.
Última ecografía mamaria con la que contamos informa mama derecha ecográficamente normal.
CONCLUSIÓN:
- Calcificaciones con caracteres benignos.
- BI-RADS ® 2 (según la ACR).
RECOMENDACIONES:
- Se sugiere control anual.